EDAD: 74 años
MOTIVO: Mastectomía derecha por Cancer
ANTECEDENTES FAMILIARES: Hermana(s)
TERAPIA HORMONAL: No
ÚLTIMA MENSTRUACIÓN: hace 25 años
HIJOS: 2
MAMOGRAFÍA DIGITALIZADA IZQUIERDA CRÁNEO-CAUDAL, MEDIO LATERAL OBLÍCUA Y LATERAL ESTRICTA
No se observan alteraciones cutáneas ni del pezón.
La mama está compuesta por sectores dispersos de densidad fibroglandular, observándose mayor confluencia estromal en la región retroareolar (ACR tipo b).
No se visualizan calcificaciones sospechosas de malignidad.
Se evidencian calcificaciones vasculares incipientes.
Imagen nodular con carácter ganglionar, en la región pectoaxilar.
Sin cambios significativos con respecto a mamografía anterior.
CONCLUSIÓN Y VALORACIÓN:
- Calcificaciones con caracteres benignos.
Ecografía mamaria previa informa imágenes sugerentes de lipomas en mama izquierda, las cuales no logramos delimitar por este método.
- BI-RADS ® 2 (según la ACR).
RECOMENDACIONES:
- Se sugiere control anual.